Edad: 68 años
Motivo: Control
Antecedentes familiares: Hermana(s)
Tratamiento hormonal: No
Última menstruación: hace 18 años

MAMOGRAFÍA DIGITALIZADA BILATERAL CRÁNEO-CAUDAL Y MEDIO LATERAL OBLÍCUAS
NO SE OBSERVAN ALTERACIONES CUTÁNEAS NI DEL PEZÓN.
LAS MAMAS ESTÁN COMPUESTAS POR TEJIDO ADIPOSO CASI EN SU TOTALIDAD (MAMAS TIPO A).
EN LA REGIÓN RETROAREOLAR DE LA MAMA DERECHA, SE VISUALIZA UNA IMAGEN NODULAR REDONDEADA, ISODENSA, CIRCUNSCRITA, DE 6 MM DE DIÁMETRO.
NO SE OBSERVAN CALCIFICACIONES SOSPECHOSAS.
SE EVIDENCIAN CALCIFICACIONES VASCULARES INCIPIENTES Y REDONDEADAS AISLADAS EN AMBAS MAMAS Y UNA ANULAR EN LA MAMA IZQUIERDA.
IMÁGENES NODULARES CON CARACTERES GANGLIONARES EN AMBAS REGIONES PECTOAXILARES.
CONCLUSIÓN:
- IMAGEN NODULAR DE NATURALEZA A DETERMINAR EN LA MAMA DERECHA.
- CALCIFICACIONES CON CARACTERES BENIGNOS EN AMBAS MAMAS.
ECOGRAFÍA MAMARIA ANTERIOR INFORMA QUISTES SIMPLES EN MAMA DERECHA.
- BI-RADS 2 (Según la ACR).
RECOMENDACIONES:
- SE SUGIERE CORRELACIÓN CON ECOGRAFÍA MAMARIA ACTUALIZADA Y CONTROL MAMOGRÁFICO ANUAL.